Edad: 49 años
Motivo del estudio: Control
Historia familiar: No
Tratamiento hormonal: No
FUM: el mes pasado
Hijos: 1

MAMOGRAFÍA DIGITALIZADA BILATERAL CRÁNEO-CAUDAL Y MEDIO LATERAL OBLÍCUAS
No se observan alteraciones cutáneas ni del pezón.
Las mamas están compuestas por sectores dispersos de densidad fibroglandular (ACR tipo b).
En la unión de cuadrantes internos, plano anterior-medio de la mama derecha, impresionan al menos tres pequeñas opacidades nodulares adyacentes, ovaladas, isodensas y de márgenes oscurecidos, que miden en promedio 5 mm de diámetro mayor cada una. En el CII, plano medio de la misma mama, llama la atención una imagen nodular ovalada, hiperdensa, circunscrita, de 10 mm de diámetro mayor, ya delimitada en mamografía anterior.
Se evidencian calcificaciones puntiformes aisladas en ambas mamas.
No se visualizan calcificaciones sospechosas de malignidad.
Imágenes nodulares con caracteres ganglionares en ambas regiones pectoaxilares.
Región pectoaxilar izquierda ligeramente prominente, a expensas de tejido adiposo.
CONCLUSIÓN Y VALORACIÓN:
- Imágenes nodulares en la mama derecha, las cuales, según ecografía mamaria con la que contamos, corresponderían a formaciones quísticas.
- Calcificaciones con caracteres benignos en ambas mamas.
- En confrontación mamográfica y ecográfica, corresponde a BI-RADS ® 2 (según la ACR).
RECOMENDACIONES:
- Se sugiere correlación con ecografía mamaria actualizada y control mamográfico anual.